Edad: 65 años
Motivo: Cirugía conservadora de mama derecha por Cancer hace 2 años
Antecedentes familiares: No
Tratamiento hormonal: No
FUM: hace 20 años
Hijos: 8

MAMOGRAFÍA DIGITALIZADA BILATERAL CRÁNEO-CAUDAL Y MEDIO LATERAL OBLÍCUAS
Las mamas están compuestas por sectores dispersos de densidad fibroglandular (mamas tipo b).
En la mama derecha se visualiza retracción y engrosamiento cutáneo periareolar con distorsión de la arquitectura parenquimatosa retroareolar, asociada a clips quirúrgicos, a correlacionar con antecedente quirúrgico de la paciente.
No se observan calcificaciones sospechosas.
Se evidencian calcificaciones aisladas, con caracteres de benignidad, en ambas mamas.
Imágenes nodulares con caracteres ganglionares en región pectoaxilar izquierda. Retracción cutánea en región pectoaxilar derecha, sin imágenes ganglionares.
CONCLUSIÓN:
- Área de distorsión parenquimatosa en mama derecha, en probable relación a cambios posquirúrgicos.
- Calcificaciones con caracteres benignos en ambas mamas.
- Bi-rads 2 (según la ACR).
RECOMENDACIONES:
- Se sugiere correlación con ecografía mamaria actualizada.